Edad: 66 años
Indicación: Control
Antecedentes familiares: No
Terapia hormonal: No
FUM: hace 17 años
Número de hijos: 2

MAMOGRAFÍA DIGITALIZADA BILATERAL CRÁNEO-CAUDAL Y MEDIO LATERAL OBLÍCUAS
No se observan alteraciones cutáneas ni del pezón.
Las mamas están compuestas por tejido adiposo casi en su totalidad (ACR tipo a).
En la unión de cuadrantes internos, plano medio de la mama izquierda, impresiona una pequeña opacidad nodular ovalada, isodensa y de margen oscurecido, de 5 mm de diámetro mayor, ya delimitada en mamografías anteriores y sin cambios.
Se evidencian calcificaciones vasculares incipientes, anulares y puntiformes aisladas en ambas mamas.
No se visualizan calcificaciones sospechosas de malignidad.
Imágenes nodulares con caracteres ganglionares en ambas regiones pectoaxilares.
Última ecografía mamaria con la que contamos informa mamas ecográficamente normales.
CONCLUSIÓN Y VALORACIÓN:
- Opacidad nodular en mama izquierda, sin traducción ecográfica.
- Calcificaciones con caracteres benignos en ambas mamas.
- BI-RADS ® 2 (según la ACR).
RECOMENDACIONES:
- Se sugiere control anual.